Edad: 47 años
Motivo del estudio: Primer control mamográfico
Antecedentes familiares: No
Terapia hormonal: No
Última menstruación: este mes
Número de hijos: 5

MAMOGRAFÍA DIGITAL BILATERAL CRÁNEO-CAUDAL Y MEDIO LATERAL OBLÍCUAS
NO SE OBSERVAN ALTERACIONES CUTÁNEAS NI DEL MAMELÓN.-
LAS MAMAS SE PRESENTAN HETEROGÉNEAMENTE DENSAS QUE PODRÍA OCULTAR ALGUNOS NÓDULOS PEQUEÑOS (MAMAS TIPO C).-
EN LA INCIDENCIA CC, REGIÓN RETROAREOLAR, PLANO MEDIO DE LA MAMA IZQUIERDA, SE OBSERVA UN ÁREA DE ASIMETRÍA, DE ASPECTO NODULAR, DE 10 MM, SUGERENTE DE ESTUDIO COMPLEMENTARIO.-
NO SE OBSERVAN  CALCIFICACIONES SOSPECHOSAS.-
SE EVIDENCIAN CALCIFICACIONES PUNTIFORMES AISLADAS EN AMBAS MAMAS.
IMÁGENES NODULARES CON CARACTERES GANGLIONARES EN AMBAS REGIONES PECTOAXILARES.-
CONCLUSIÓN:
- MAMAS CON ÁREAS DENSAS.-
- ÁREA DE DENSIDAD ASIMÉTRICA DE ASPECTO NODULAR EN MAMA IZQUIERDA.-
- CALCIFICACIONES CON CARACTERES BENIGNOS EN AMBAS MAMAS.-
- BI-RADS 0 (Según la ACR). Requerirá de estudio complementario.-
RECOMENDACIONES:
- SE SUGIERE ECOGRAFÍA MAMARIA PARA POSTERIOR RECATEGORIZACIÓN.-